EDAD: 63 años
MOTIVO: Control
HISTORIA FAMILIAR: No
TERAPIA HORMONAL: No
FUM: hace 18 años
NÚMERO DE HIJOS: 2

MAMOGRAFÍA DIGITALIZADA BILATERAL CRÁNEO-CAUDAL Y MEDIO LATERAL OBLÍCUAS
No se observan alteraciones cutáneas ni del pezón.
Las mamas se presentan heterogéneamente densas que podría ocultar algunos nódulos pequeños, observándose mayor confluencia estromal en ambas regiones retroareolares (mamas tipo c).
No se observan calcificaciones sospechosas.
Se visualizan calcificaciones vasculares incipientes en ambas mamas.
Imagen nodular visualizado parcialmente, con carácter ganglionar, en la región pectoaxilar izquierda.
Sin cambios significativos con respecto a mamografía anterior.
CONCLUSIÓN:
- Mamas con áreas densas.
- Calcificaciones con caracteres benignos en ambas mamas.
- Bi-rads 2 (según la ACR).
RECOMENDACIONES:
- Se sugiere correlación con ecografía mamaria debido al patrón mamográfico.